Edad: 41 años
Indicación: Nódulos mamarios bilaterales
Historia familiar: Abuela(s)
Terapia hormonal: No
Última menstruación: el mes pasado
Número de hijos: 0

MAMOGRAFÍA DIGITALIZADA BILATERAL CRÁNEO-CAUDAL Y MEDIO LATERAL OBLÍCUAS
No se observan alteraciones cutáneas ni del pezón.
Las mamas son muy densas, lo que disminuye la sensibilidad mamográfica (ACR tipo d).
En ambas mamas se observan múltiples imágenes nodulares ovaladas, isodensas, algunas circunscritas y otras de márgenes oscurecidos, la de mayor tamaño se ubica en el CSE, plano medio de la mama izquierda, y mide 30 mm de diámetro mayor, ya visualizadas en mamografía anterior y donde algunas, impresionan llamativamente aumentadas de tamaño.
Se evidencian calcificaciones puntiformes aisladas en ambas mamas.
No se visualizan calcificaciones sospechosas de malignidad.
En ambas regiones pectoaxilares se observa estroma mamario, compatible con mama supernumeraria Tipo IV (clasificación de Kajava).
Imágenes nodulares con caracteres ganglionares en ambas regiones pectoaxilares.
CONCLUSIÓN Y VALORACIÓN:
- Mamas densas.
- Imágenes nodulares en ambas mamas, las cuales, según ecografía mamaria anterior, corresponderían a formaciones quísticas.
- Calcificaciones con caracteres benignos en ambas mamas.
- Imagen sugerente de mama axilar bilateral.
- BI-RADS ® 2 (según la ACR).
RECOMENDACIONES:
- Se sugiere correlación con ecografía mamaria actualizada y controles según criterio del médico tratante.